Edad: 90 años o más
Motivo del estudio: Nódulo palpable en mama derecha
Antecedentes familiares: Hermana(s)
Tratamiento hormonal: T4
Última menstruación: hace 43 años
Número de hijos: 1
MAMOGRAFÍA DIGITALIZADA BILATERAL CRÁNEO-CAUDAL Y MEDIO LATERAL OBLÍCUAS
Las mamas están compuestas por sectores dispersos de densidad fibroglandular (mamas tipo b).
En el CSE, plano posterior de la mama derecha, se visualiza una imagen nodular hiperdensa, irregular y de margen indistinto, de 16 mm de diámetro mayor.
No se observan calcificaciones sospechosas.
Se evidencian calcificaciones vasculares en ambas mamas una calcificación grosera en la mama izquierda.
Pequeñas imágenes nodulares, con caracteres ganglionares, en ambas regiones pectoaxilares.
CONCLUSIÓN:
- Imagen nodular sospechosa en mama derecha.
- Bi-rads 4C (según la ACR).
RECOMENDACIONES:
- Se sugiere ecografía mamaria y caracterización histológica de la lesión si no hubiere contraindicación clínica.